Edad: 58 años
Motivo del estudio: Control
Historia familiar: No
Terapia hormonal: No
Última menstruación: hace 4 años
Número de hijos: 2

MAMOGRAFÍA DIGITAL BILATERAL CRÁNEO-CAUDAL Y MEDIO LATERAL OBLÍCUAS
NO SE OBSERVAN ALTERACIONES CUTÁNEAS NI DEL MAMELÓN.
LAS MAMAS SE PRESENTAN HETEROGÉNEAMENTE DENSAS QUE PODRÍA OCULTAR ALGUNOS NÓDULOS PEQUEÑOS (MAMAS TIPO C).
EN AMBAS MAMAS IMPRESIONAN ALGUNAS OPACIDADES NODULARES OVALADAS, ISODENSAS Y DE MÁRGENES OSCURECIDOS, QUE MIDEN ENTRE 3 Y 6 MM DE DIÁMETRO.
NO SE OBSERVAN CALCIFICACIONES SOSPECHOSAS.
SE VISUALIZAN CALCIFICACIONES AISLADAS EN AMBAS MAMAS, CON CARACTERES DE CALCIFICACIONES CUTÁNEAS.
IMÁGENES NODULARES CON CARACTERES GANGLIONARES EN AMBAS REGIONES PECTOAXILARES, LA DEL LADO DERECHO PARCIALMENTE VISUALIZADA.
CONCLUSIÓN:
- MAMAS CON ÁREAS DENSAS.
- OPACIDADES NODULARES DE NATURALEZA A DETERMINAR EM AMBAS MAMAS.
- CALCIFICACIONES CON CARACTERES BENIGNOS EN AMBAS MAMAS.
- BI-RADS 0 (Según la ACR). Requerirá de estudio complementario.
RECOMENDACIONES:
- SE SUGIERE ECOGRAFÍA MAMARIA PARA POSTERIOR RECATEGORIZACIÓN.